Edad: 45 años
Motivo: Cirugía de mama derecha
Antecedentes familiares: No
Terapia hormonal: No
Última menstruación: hace 7 años
Hijos: 2
MAMOGRAFÍA DIGITAL BILATERAL CRÁNEO-CAUDAL Y MEDIO LATERAL OBLÍCUAS
LAS MAMAS SE PRESENTAN HETEROGÉNEAMENTE DENSAS QUE PODRÍA OCULTAR ALGUNOS NÓDULOS PEQUEÑOS (MAMAS TIPO C).
EN EL CSE DE LA MAMA DERECHA, SE OBSERVA RETRACCIÓN CUTÁNEA CON LIGERA DISTORSIÓN DE LA ARQUITECTURA PARENQUIMATOSA A ESE NIVEL, A CORRELACIONAR CON ANTECEDENTE QUIRÚRGICO.
EN AMBAS MAMAS IMPRESIONAN ALGUNAS IMÁGENES NODULARES OVALADAS, ISODENSAS, ALGUNAS CIRCUNSCRITAS Y OTRAS DE MÁRGENES OSCURECIDOS, LAS DE MEJOR DELIMITACIÓN Y MAYOR TAMAÑO SE UBICAN, UNA EN LA UNIÓN DE CUADRANTES EXTERNOS, PLANO ANTERIOR DE LA MAMA IZQUIERDA, DE 10 MM DE DIÁMETRO MAYOR Y OTRA EN EL CSE, PLANO MEDIO DE LA MAMA DERECHA, LA CUAL MIDE 8 MM DE DIÁMETRO MAYOR, ÉSTA CON CALCIFICACIONES ASOCIADAS.
SE VISUALIZAN CALCIFICACIONES ANULARES EN LA MAMA DERECHA Y PUNTIFORMES AISLADAS EN AMBAS MAMAS.
NO SE OBSERVAN CALCIFICACIONES SOSPECHOSAS.
IMÁGENES NODULARES CON CARACTERES GANGLIONARES EN AMBAS REGIONES PECTOAXILARES.
EN ESTUDIO ACTUAL EVIDENCIAMOS IMÁGENES NODULARES EN MAMA IZQUIERDA, NO DESCRITAS EN MAMOGRAFÍA ANTERIOR REALIZADA EN FECHA 01-03-18.
CONCLUSIÓN:
- MAMAS CON ÁREAS DENSAS.
- ÁREA DE DISTORSIÓN PARENQUIMATOSA EN MAMA DERECHA, EN PROBABLE RELACIÓN A CIRUGÍA ANTERIOR.
- IMÁGENES NODULARES DE NATURALEZA A DETERMINAR EN AMBAS MAMAS.
- CALCIFICACIONES CON CARACTERES BENIGNOS EN AMBAS MAMAS.
- BI-RADS 0 (Según la ACR).
RECOMENDACIONES:
- SE SUGIERE ECOGRAFÍA MAMARIA PARA POSTERIOR RECATEGORIZACIÓN.